EDAD: 68 años
MOTIVO DEL ESTUDIO: Control
ANTECEDENTES FAMILIARES: No
TRATAMIENTO HORMONAL: No
FUM: hace 18 años
HIJOS: 6
MAMOGRAFÍA DIGITALIZADA BILATERAL CRÁNEO-CAUDAL Y MEDIO LATERAL OBLÍCUAS
NO SE OBSERVAN ALTERACIONES CUTÁNEAS. IMPRESIONA PEZÓN UMBILICADO BILATERAL.
LAS MAMAS SE PRESENTAN HETEROGÉNEAMENTE DENSAS QUE PODRÍA OCULTAR ALGUNOS NÓDULOS PEQUEÑOS (MAMAS TIPO C).
EN AMBAS MAMAS SE VISUALIZAN ALGUNAS OPACIDADES NODULARES OVALADAS, ISODENSAS Y DE MÁRGENES OSCURECIDOS, QUE MIDEN ENTRE 5 Y 8 MM DE DIÁMETRO MAYOR, NO DELIMITADAS EN MAMOGRAFÍA ANTERIOR.
NO SE OBSERVAN CALCIFICACIONES SOSPECHOSAS.
SE EVIDENCIAN CALCIFICACIONES VASCULARES INCIPIENTES Y REDONDEADAS AISLADAS EN AMBAS MAMAS Y ANULARES EN LA MAMA DERECHA.
IMÁGENES NODULARES CON CARACTERES GANGLIONARES EN AMBAS REGIONES PECTOAXILARES.
CONCLUSIÓN:
- MAMAS CON ÁREAS DENSAS.
- OPACIDADES NODULARES DE NATURALEZA A DETERMINAR EN AMBAS MAMAS.
- CALCIFICACIONES CON CARACTERES BENIGNOS EN AMBAS MAMAS.
- BI-RADS 0 (Según la ACR). Requerirá de estudio complementario.
RECOMENDACIONES:
- SE SUGIERE ECOGRAFÍA MAMARIA PARA POSTERIOR RECATEGORIZACIÓN.